EDAD: 33 años
MOTIVO DEL ESTUDIO: Primer control mamográfico
ANTECEDENTES FAMILIARES: Tía(s)
TERAPIA HORMONAL: T4
ÚLTIMA MENSTRUACIÓN: este mes
HIJOS: 1
MAMOGRAFÍA DIGITALIZADA BILATERAL CRÁNEO-CAUDAL Y MEDIO LATERAL OBLÍCUAS
No se observan alteraciones cutáneas ni del pezón.
Las mamas se presentan heterogéneamente densas que podría ocultar algunos nódulos pequeños (mamas tipo c).
No se observan calcificaciones sospechosas.
En ambas regiones pectoaxilar impresiona estroma mamario, compatible con mama supernumeraria Tipo IV (clasificación de Kajava).
Imágenes nodulares con caracteres ganglionares en ambas regiones pectoaxilares.
Ecografía mamaria previa informa mamas ecográficamente normales y mama axilar bilateral.
CONCLUSIÓN:
- Mamas con áreas densas.
- Imagen compatible con mama axilar bilateral.
- Bi-rads 1 (según la ACR).
RECOMENDACIONES:
- Se sugiere controles según criterio del médico tratante.